Edad: 69 años
Motivo: Control
Historia familiar: Tía(s)
Tratamiento hormonal: No
Última menstruación: hace 24 años
Hijos: 1
MAMOGRAFÍA DIGITALIZADA BILATERAL CRÁNEO-CAUDAL Y MEDIO LATERAL OBLÍCUAS
No se observan alteraciones cutáneas ni del pezón.
Las mamas se presentan heterogéneamente densas en ambas regiones retroareolares, que podrían ocultar algunos nódulos pequeños, el resto de las dos mamas se compone de sectores dispersos de densidad fibroglandular (ACR tipo c).
En ambas mamas impresionan algunas opacidades nodulares ovaladas, isodensas y de márgenes oscurecidos, que miden entre 5 y 12 mm de diámetro mayor.
Se visualizan calcificaciones vasculares incipientes y redondeadas aisladas en ambas mamas.
Imágenes nodulares con caracteres ganglionares en ambas regiones pectoaxilares.
CONCLUSIÓN:
- Mamas con áreas densas.
- Opacidades nodulares de naturaleza a determinar en ambas mamas.
- Calcificaciones con caracteres benignos en ambas mamas.
- BI-RADS ® 0 (según la ACR).
RECOMENDACIONES:
- Se sugiere ecografía mamaria para posterior recategorización.